Edad: 42 años
Indicación: Control
Antecedentes familiares: Tía(s)
Terapia hormonal: No
Última menstruación: el mes pasado
Hijos: 2
MAMOGRAFÍA DIGITALIZADA BILATERAL CRÁNEO-CAUDAL Y MEDIO LATERAL OBLÍCUAS
No se observan alteraciones cutáneas ni del pezón.
Las mamas son muy densas, lo que disminuye la sensibilidad mamográfica (ACR tipo d).
En ambas mamas impresionan algunas áreas de asimetrías, de aspecto nodular, ya descritas en mamografía anterior, y las cuales requerirán de evaluación ecográfica complementaria.
Se evidencian calcificaciones puntiformes aisladas en ambas mamas.
No se observan calcificaciones sospechosas de malignidad.
Imágenes nodulares con caracteres ganglionares, en la región pectoaxilar derecha.
CONCLUSIÓN Y VALORACIÓN:
- Mamas densas.
- Asimetrías nodulares bilaterales.
- Calcificaciones con caracteres benignos en ambas mamas.
- BI-RADS ® 0 (según la ACR).
RECOMENDACIONES:
- Se sugiere correlación con ecografía mamaria para posterior recategorización.